Edad: 60 años
Indicación: Control
Historia familiar: No
Tratamiento hormonal: No
Última menstruación: hace 12 años
Hijos: 2
MAMOGRAFÍA DIGITALIZADA BILATERAL CRÁNEO-CAUDAL Y MEDIO LATERAL OBLÍCUAS
Las mamas están compuestas por tejido adiposo casi en su totalidad (ACR tipo a).
No se visualizan calcificaciones sospechosas de malignidad.
Se evidencian calcificaciones ductales y vasculares incipientes en ambas mamas.
Imágenes nodulares con caracteres ganglionares en ambas regiones pectoaxilares.
No se cuenta con estudios previos para informe comparativo.
CONCLUSIÓN:
- Calcificaciones con caracteres benignos en ambas mamas.
- BI-RADS ® 2 (según la ACR).
RECOMENDACIONES:
- Se sugiere control mamográfico anual.